Edad: 62 años
Indicación: Control
Historia familiar: No
Tratamiento hormonal: T4
FUM: hace 12 años
Número de hijos: 2

MAMOGRAFÍA DIGITALIZADA BILATERAL CRÁNEO-CAUDAL Y MEDIO LATERAL OBLÍCUAS
No se observan alteraciones cutáneas ni del pezón.
Las mamas están compuestas por sectores dispersos de densidad fibroglandular (ACR tipo b).
En ambas mamas impresionan algunas opacidades nodulares ovaladas, isodensas y de márgenes oscurecidos, que miden entre 3 y 6 mm de diámetro mayor.
Se evidencian calcificaciones vasculares incipientes y puntiformes aisladas en ambas mamas.
No se visualizan calcificaciones sospechosas de malignidad.
Imágenes nodulares con caracteres ganglionares, en ambas regiones pectoaxilares.
No se cuenta con estudios previos para informe comparativo.
CONCLUSIÓN Y VALORACIÓN:
- Opacidades nodulares de naturaleza a determinar en ambas mamas.
- Calcificaciones con caracteres benignos en ambas mamas.
- BI-RADS ® 0 (según la ACR). Requerirá de estudio complementario.
RECOMENDACIONES:
- Se sugiere ecografía mamaria para posterior recategorización.